Edad: 58 años
Motivo: Mastalgia derecha - Control
Antecedentes familiares: Prima(s)
Tratamiento hormonal: T4
Última menstruación: hace 18 años
Hijos: 1

MAMOGRAFÍA DIGITALIZADA BILATERAL CRÁNEO-CAUDAL Y MEDIO LATERAL OBLÍCUAS
NO SE OBSERVAN ALTERACIONES CUTÁNEAS NI DEL PEZÓN.
LAS MAMAS ESTÁN COMPUESTAS POR TEJIDO ADIPOSO CASI EN SU TOTALIDAD (MAMAS TIPO A).
NO SE OBSERVAN CALCIFICACIONES SOSPECHOSAS.
SE EVIDENCIAN CALCIFICACIONES VASCULARES INCIPIENTES EN AMBAS MAMAS.
IMÁGENES NODULARES CON CARACTERES GANGLIONARES EN LA REGIÓN PECTOAXILAR IZQUIERDA.
CONCLUSIÓN:
- CALCIFICACIONES CON CARACTERES BENIGNOS EN AMBAS MAMAS.
- BI-RADS 2 (Según la ACR).
RECOMENDACIONES:
- SE SUGIERE CONTROL MAMOGRÁFICO ANUAL.